Edad: 57 años
Indicación: Control
Historia familiar: Prima(s)
Terapia hormonal: No
FUM: hace 4 años
Hijos: 1

MAMOGRAFÍA DIGITALIZADA BILATERAL CRÁNEO-CAUDAL Y MEDIO LATERAL OBLÍCUAS
No se observan alteraciones cutáneas ni del pezón.
Las mamas están compuestas por sectores dispersos de densidad fibroglandular (ACR tipo b).
Se evidencian calcificaciones vasculares incipientes en ambas mamas, dos anulares, una en cada mama, y una calcificación grosera en la mama derecha.
No se visualizan calcificaciones sospechosas de malignidad.
Imágenes nodulares con caracteres ganglionares en ambas regiones pectoaxilares.
Sin cambios significativos con respecto a mamografías anterior.
CONCLUSIÓN Y VALORACIÓN:
- Calcificaciones con caracteres benignos en ambas mamas.
- BI-RADS ® 2 (según la ACR).
RECOMENDACIONES:
- Se sugiere control anual.